Edad: 74 años
Motivo: Control
Historia familiar: Prima(s)
Terapia hormonal: No
FUM: hace 25 años
Número de hijos: 3
MAMOGRAFÍA DIGITALIZADA BILATERAL CRÁNEO-CAUDAL Y MEDIO LATERAL OBLÍCUAS
No se observan alteraciones cutáneas ni del pezón.
Las mamas se presentan heterogéneamente densas que podría ocultar algunos nódulos pequeños (ACR tipo c).
En la región retroareolar de la mama izquierda, impresiona una opacidad nodular ovalada, isodensa y de márgenes oscurecidos, de 8 mm de diámetro mayor, ya descrita en mamografía anterior y la cual impresiona de menor tamaño.
No se visualizan calcificaciones sospechosas de malignidad.
Las regiones pectoaxilares abarcadas se presentan libres.
Ecografía mamaria previa informa mamas ecográficamente normales.
CONCLUSIÓN Y VALORACIÓN:
- Mamas con áreas densas.
- Opacidad nodular en mama izquierda, sin traducción ecográfica.
- BI-RADS ® 2 (según la ACR).
RECOMENDACIONES:
- Se sugiere correlación con ecografía mamaria actualizada y control mamográfico anual.